Edad: 59 años
Indicación: Control
Antecedentes familiares: No
Terapia hormonal: No
FUM: hace 18 años
Hijos: 3
MAMOGRAFÍA DIGITALIZADA BILATERAL CRÁNEO-CAUDAL Y MEDIO LATERAL OBLÍCUAS
No se observan alteraciones cutáneas ni del pezón.
Las mamas están compuestas por sectores dispersos de densidad fibroglandular (ACR tipo b).
En el plano medio de la mama izquierda, impresionan dos opacidades nodulares ovaladas, isodensas y de márgenes oscurecidos, una en el CSE, de 4 mm, y la otra en el CII, de 6 mm de diámetro mayor.
No se observan calcificaciones sospechosas.
Se evidencian calcificaciones vasculares incipientes y puntiformes aisladas en ambas mamas.
Imágenes nodulares con caracteres ganglionares en la región pectoaxilar derecha.
CONCLUSIÓN:
- Opacidades nodulares de naturaleza a determinar en la mama izquierda.
- Calcificaciones con caracteres benignos en ambas mamas.
- BI-RADS ® 0 (según la ACR).
RECOMENDACIONES:
- Se sugiere ecografía mamaria para posterior recategorización.